Edad: 55 años
Motivo del estudio: Control
Historia familiar: No
Tratamiento hormonal: No
FUM: hace 4 meses
Número de hijos: 5

MAMOGRAFÍA DIGITAL BILATERAL CRÁNEO-CAUDAL Y MEDIO LATERAL OBLÍCUAS
NO SE OBSERVAN ALTERACIONES CUTÁNEAS NI DEL MAMELÓN.
LAS MAMAS SE PRESENTAN HETEROGÉNEAMENTE DENSAS QUE PODRÍAN OCULTAR ALGUNOS NÓDULOS PEQUEÑOS (MAMAS TIPO C).
NO SE OBSERVAN CALCIFICACIONES SOSPECHOSAS.
SE VISUALIZAN CALCIFICACIONES VASCULARES INCIPIENTES Y PUNTIFORMES AISLADAS EN AMBAS MAMAS.
LAS REGIONES PECTOAXILARES ABARCADAS SE PRESENTAN LIBRES.
EN ESTUDIO ACTUAL NO DELIMITAMOS IMAGEN NODULAR EN MAMA IZQUIERDA DESCRITA EN MAMOGRAFÍA ANTERIOR DE FECHA 14-07-17.
CONCLUSIÓN:
- MAMAS CON ÁREAS DENSAS.
- CALCIFICACIONES CON CARACTERES BENIGNOS EN AMBAS MAMAS.
- BI-RADS 2 (Según la ACR).
RECOMENDACIONES:
- SE SUGIERE CORRELACIÓN CON ECOGRAFÍA MAMARIA DEBIDO AL PATRÓN MAMOGRÁFICO.